Edad: 49 años
Motivo: Control
Historia familiar: No
Terapia hormonal: No
FUM: hace más de 1 año
Número de hijos: 2

MAMOGRAFÍA DIGITALIZADA BILATERAL CRÁNEO-CAUDAL Y MEDIO LATERAL OBLÍCUAS
NO SE OBSERVAN ALTERACIONES CUTÁNEAS NI DEL PEZÓN.
LAS MAMAS SE PRESENTAN HETEROGÉNEAMENTE DENSAS QUE PODRÍA OCULTAR ALGUNOS NÓDULOS PEQUEÑOS (MAMAS TIPO C).
NO SE OBSERVAN CALCIFICACIONES SOSPECHOSAS.
IMÁGENES NODULARES CON CARACTERES GANGLIONARES EN LA REGIÓN PECTOAXILAR IZQUIERDA.
CONCLUSIÓN:
- MAMAS CON ÁREAS DENSAS.
- BI-RADS 1 (Según la ACR).
RECOMENDACIONES:
- SE SUGIERE CORRELACIÓN CON ECOGRAFÍA MAMARIA DEBIDO AL PATRÓN MAMOGRÁFICO Y CONTROL MAMOGRÁFICO ANUAL.